Edad: 43 años
Motivo: Primer control mamográfico
Historia familiar: No
Tratamiento hormonal: Si
FUM: el mes pasado
Hijos: 2
MAMOGRAFÍA DIGITALIZADA BILATERAL CRÁNEO-CAUDAL Y MEDIO LATERAL OBLÍCUAS
No se observan alteraciones cutáneas ni del pezón.
Las mamas se presentan heterogéneamente densas y con patrón micronodular (ACR tipo c).
No se visualizan calcificaciones sospechosas de malignidad.
Se evidencian calcificaciones puntiformes aisladas en ambas mamas.
Imágenes nodulares con caracteres ganglionares en la región pectoaxilar izquierda.
No se cuenta con estudios anteriores para informe comparativo.
CONCLUSIÓN Y VALORACIÓN:
- Mamas con áreas densas y patrón micronodular.
- Calcificaciones con caracteres benignos en ambas mamas.
- BI-RADS ® 2 (según la ACR).
RECOMENDACIONES:
- Se sugiere correlación con ecografía mamaria debido al patrón mamográfico.